Edad: 71 años
Motivo del estudio: Control
Antecedentes familiares: No
Terapia hormonal: No
Última menstruación: hace 22 años
Número de hijos: 2
MAMOGRAFÍA DIGITAL BILATERAL CRÁNEO-CAUDAL Y MEDIO LATERAL OBLÍCUAS
NO SE OBSERVAN ALTERACIONES CUTÁNEAS NI DEL MAMELÓN.
ESTROMA MAMARIO HETEROGÉNEAMENTE DENSO EN AMBAS REGIONES RETROAREOLARES, QUE PODRÍA OCULTAR ALGUNOS NÓDULOS PEQUEÑOS, EL RESTO DE LAS DOS MAMAS SE COMPONE DE SECTORES DISPERSOS DE DENSIDAD FIBROGLANDULAR (MAMAS TIPO C).
NO SE OBSERVAN CALCIFICACIONES SOSPECHOSAS.
SE VISUALIZAN CALCIFICACIONES VASCULARES INCIPIENTES Y PUNTIFORMES AISLADAS EN AMBAS MAMAS Y UNA ANULAR EN LA MAMA DERECHA.
IMÁGENES NODULARES CON CARACTERES GANGLIONARES EN AMBAS REGIONES PECTOAXILARES.
SIN CAMBIOS SIGNIFICATIVOS CON RESPECTO A MAMOGRAFÍA ANTERIOR REALIZADA EN FECHA 12-10-19 EN ESTE MISMO SERVICIO.
CONCLUSIÓN:
- MAMAS CON ÁREAS DENSAS.
- CALCIFICACIONES CON CARACTERES BENINGNOS EN AMBAS MAMAS.
- BI-RADS 2 (Según la ACR).
RECOMENDACIONES:
- SE SUGIERE CORRELACIÓN CON ECOGRAFÍA MAMARIA DEBIDO AL PATRÓN MAMOGRÁFICO Y CONTROL MAMOGRÁFICO ANUAL.